Edad: 69 años
Motivo: Control
Antecedentes familiares: No
Tratamiento hormonal: No
Última menstruación: hace 16 años
Número de hijos: 3

MAMOGRAFÍA DIGITALIZADA BILATERAL CRÁNEO-CAUDAL Y MEDIO LATERAL OBLÍCUAS
No se observan alteraciones cutáneas ni del pezón.
Las mamas están compuestas por sectores dispersos de densidad fibroglandular (ACR tipo b).
En el CSE, plano medio de la mama derecha, se visualiza un área de asimetría focal, la cual podría corresponder a una superposición estromal, y requerirá de evaluación complementaria.
Se evidencian calcificaciones vasculares en ambas mamas.
No se observan calcificaciones sospechosas de malignidad.
Imágenes nodulares con caracteres ganglionares en ambas regiones pectoaxilares.
No se cuenta con estudios anteriores para informe comparativo.
CONCLUSIÓN Y VALORACIÓN:
- Área de asimetría focal en la mama derecha.
- Calcificaciones con caracteres benignos en ambas mamas.
- BI-RADS ® 0 (según la ACR).
RECOMENDACIONES:
- Se sugiere correlación con ecografía mamaria para posterior recategorización.